Edad: 75 años
Motivo: Primer control mamográfico
Antecedentes familiares: No
Terapia hormonal: No
Última menstruación: hace 22 años
Número de hijos: 0
MAMOGRAFÍA DIGITAL BILATERAL CRÁNEO-CAUDAL Y MEDIO LATERAL OBLÍCUAS
NO SE OBSERVAN ALTERACIONES CUTÁNEAS.
LAS MAMAS ESTÁN COMPUESTAS POR TEJIDO ADIPOSO CASI EN SU TOTALIDAD (TIPO A).
NO SE OBSERVAN CALCIFICACIONES SOSPECHOSAS.
SE EVIDENCIAN CALCIFICACIONES VASCULARES Y PUNTIFORMES AISLADAS EN AMBAS MAMAS.
IMAGEN NODULAR CON CARÁCTER GANGLIONAR EN LA REGIÓN PECTOAXILAR IZQUIERDA.
CONCLUSIÓN:
- CALCIFICACIONES CON CARACTERES BENIGNOS EN AMBAS MAMAS.
- BI-RADS 2 (Según la ACR).
RECOMENDACIONES:
- SE SUGIERE CONTROL MAMOGRÁFICO ANUAL.